Edad: 58 años
Motivo del estudio: Control
Historia familiar: No
Tratamiento hormonal: No
FUM: hace 5 años
Hijos: 3

MAMOGRAFÍA DIGITALIZADA BILATERAL CRÁNEO-CAUDAL Y MEDIO LATERAL OBLÍCUAS
No se observan alteraciones cutáneas ni del pezón.
Las mamas están compuestas por sectores dispersos de densidad fibroglandular (ACR tipo b).
En el CSI, plano medio de la mama izquierda, se visualiza una opacidad nodular, ovalada, isodensa, circunscrita, de 5 mm de diámetro mayor, no descrita en mamografía anterior.
Se evidencian calcificaciones vasculares incipientes y puntiformes aisladas en ambas mamas.
No se observan calcificaciones sospechosas de malignidad.
Imágenes nodulares con caracteres ganglionares en ambas regiones pectoaxilares.
CONCLUSIÓN Y VALORACIÓN:
- Opacidad nodular de naturaleza a determinar en la mama izquierda.
- Calcificaciones con caracteres benignos en ambas mamas.
- BI-RADS ® 0 (según la ACR).
RECOMENDACIONES:
- Se sugiere ecografía mamaria para posterior recategorización.